Edad: 42 años
Motivo del estudio: Control
Antecedentes familiares: No
Terapia hormonal: T4
FUM: el mes pasado
Número de hijos: 3
MAMOGRAFÍA DIGITALIZADA BILATERAL CRÁNEO-CAUDAL Y MEDIO LATERAL OBLÍCUAS
No se observan alteraciones cutáneas ni del pezón.
Las mamas están compuestas por sectores dispersos de densidad fibroglandular (mamas tipo b).
No se observan calcificaciones sospechosas.
Se visualiza una calcificación redondeada aislada en la mama izquierda.
Imágenes nodulares con caracteres ganglionares en ambas regiones pectoaxilares.
Sin cambios significativos con respecto a mamografía anterior.
Ecografía mamaria previa informa mamas ecográficamente normales.
CONCLUSIÓN:
- Calcificación con carácter benigno en la mama izquierda.
- Bi-rads 2 (según la ACR).
RECOMENDACIONES:
- Se sugiere control mamográfico anual.